Edad: 45 años
Motivo del estudio: Control
Antecedentes familiares: No
Terapia hormonal: No
Última menstruación: hace más de 1 año
Número de hijos: 2
MAMOGRAFÍA DIGITALIZADA BILATERAL CRÁNEO-CAUDAL Y MEDIO LATERAL OBLÍCUAS
No se observan alteraciones cutáneas ni del pezón.
Las mamas se presentan heterogéneamente densas que podría ocultar algunos nódulos pequeños (ACR tipo c).
Se evidencian calcificaciones puntiformes aisladas en ambas mamas.
No se visualizan calcificaciones sospechosas de malignidad.
En ambas regiones pectoaxilares impresiona estroma mamario escaso, compatible con mama supernumeraria Tipo IV (clasificación de Kajava), en correlación con hallazgo ecográfico.
Imágenes nodulares con caracteres ganglionares en ambas regiones pectoaxilares.
Sin cambios significativos con respecto a mamografía anterior.
Ecografía mamaria previa informa mamas ecográficamente normales.
CONCLUSIÓN Y VALORACIÓN:
- Mamas con áreas densas.
- Calcificaciones con caracteres benignos en ambas mamas.
- Imagen sugerente de mama axilar bilateral.
- BI-RADS ® 2 (según la ACR).
RECOMENDACIONES:
- Se sugiere control anual.